EDAD: 75 años
INDICACIÓN: Mastectomía izquierda por Cancer
ANTECEDENTES FAMILIARES: No
TERAPIA HORMONAL: No
FUM: hace 25 años
NÚMERO DE HIJOS: 15
MAMOGRAFÍA DIGITALIZADA DERECHA CRÁNEO-CAUDAL, MEDIO LATERAL OBLÍCUA Y LATERAL ESTRICTA
No se observan alteraciones cutáneas ni del pezón.
La mama está compuesta por tejido adiposo casi en su totalidad (ACR tipo a).
Se visualizan calcificaciones vasculares.
Imagen nodular visualizado parcialmente, con carácter ganglionar, en la región pectoaxilar.
CONCLUSIÓN:
- Calcificaciones con caracteres benignos.
- BI-RADS ® 2 (según la ACR).
RECOMENDACIONES:
- Se sugiere control anual.